Edad: 44 años
Motivo: Control
Historia familiar: No
Terapia hormonal: No
FUM: este mes
Número de hijos: 2
MAMOGRAFÍA DIGITALIZADA BILATERAL CRÁNEO-CAUDAL Y MEDIO LATERAL OBLÍCUAS
No se observan alteraciones cutáneas ni del pezón.
Las mamas son muy densas, lo que disminuye la sensibilidad mamográfica (tipo d).
No se observan calcificaciones sospechosas.
Se visualizan calcificaciones redondeadas aisladas en ambas mamas.
Imágenes nodulares con caracteres ganglionares, en la región pectoaxilar izquierda.
En estudio actual no delimitamos imagen nodular en mama izquierda, descrito en mamografía anterior.
CONCLUSIÓN:
- Mamas densas.
- Calcificaciones con caracteres benignos en ambas mamas.
- Bi-rads 2 (según la ACR).
RECOMENDACIONES:
- Se sugiere ecografía mamaria debido al patrón mamográfico.